Edad: 45 años
Motivo: Control
Antecedentes familiares: No
Tratamiento hormonal: ACO
FUM: este mes
Hijos: 1
MAMOGRAFÍA DIGITAL BILATERAL CRÁNEO-CAUDAL Y MEDIO LATERAL OBLÍCUAS
NO SE OBSERVAN ALTERACIONES CUTÁNEAS NI DEL MAMELÓN.
LAS MAMAS SON MUY DENSAS, LO QUE DISMINUYE LA SENSIBILIDAD MAMOGRÁFICA (TIPO D).
EN EL CSE DE AMBAS MAMAS, SE VISUALIZAN ÁREAS DE MAYOR CONFLUENCIA ESTROMAL, DESCRITAS COMO ÁREAS DE ASIMETRÍA FOCAL EN MAMOGRAFÍA ANTERIOR DE FECHA 01-09-18 Y LAS CUALES REQUERIRÁN DE EVALUACIÓN COMPLEMENTARIA.
NO SE OBSERVAN CALCIFICACIONES SOSPECHOSAS.
IMÁGENES NODULARES CON CARACTERES GANGLIONARES EN AMBAS REGIONES PECTOAXILARES.
CONCLUSIÓN:
- BI-RADS 0 (Según la ACR). Requerirá de estudio complementario.
RECOMENDACIONES:
- SE SUGIERE ECOGRAFÍA MAMARIA PARA POSTERIOR RECATEGORIZACIÓN.